Edad: 63 años
Motivo: Control
Antecedentes familiares: No
Tratamiento hormonal: No
Última menstruación: hace 23 años
Número de hijos: 2
MAMOGRAFÍA DIGITAL BILATERAL CRÁNEO-CAUDAL Y MEDIO LATERAL OBLÍCUAS
NO SE OBSERVAN ALTERACIONES CUTÁNEAS NI DEL MAMELÓN.
LAS MAMAS ESTÁN COMPUESTAS POR SECTORES DISPERSOS DE DENSIDAD FIBROGLANDULAR (MAMAS TIPO B).
NO SE OBSERVAN CALCIFICACIONES SOSPECHOSAS.
SE VISUALIZAN CALCIFICACIONES VASCULARES INCIPIENTES EN AMBAS MAMAS.
IMÁGENES NODULARES CON CARACTERES GANGLIONARES EN AMBAS REGIONES PECTOAXILARES.
SIN CAMBIOS SIGNIFICATIVOS CON RESPECTO A MAMOGRAFÍA ANTERIOR REALIZADA EL 20-10-20 EN ESTE MISMO SERVICIO.
CONCLUSIÓN:
- CALCIFICACIONES CON CARACTERES BENIGNOS EN AMBAS MAMAS.
- BI-RADS 2 (Según la ACR).
RECOMENDACIONES:
- SE SUGIERE CONTROL MAMOGRÁFICO ANUAL.